Edad: 81 años
Motivo del estudio: Mastectomía izquierda por Cancer hace 2 años
Antecedentes familiares: No
Terapia hormonal: No
FUM: hace 36 años
Hijos: 0

MAMOGRAFÍA DIGITALIZADA DERECHA CRÁNEO-CAUDAL, MEDIO LATERAL OBLÍCUA Y LATERAL ESTRICTA
No se observan alteraciones cutáneas ni del pezón.
La mama está compuesta por tejido adiposo casi en su totalidad (ACR tipo a).
En el CSE, plano posterior, se visualiza una pequeña imagen nodular redondeada, isodensa, circunscrita, de 3 mm de diámetro, con caracteres de ganglio linfático intramamario.
Se evidencian calcificaciones vasculares incipientes.
No se visualizan calcificaciones sospechosas de malignidad.
Imágenes nodulares con caracteres ganglionares, en la región pectoaxilar.
IMPRESIÓN DIAGNÓSTICA Y VALORACIÓN:
- Imagen nodular con carácter de GLI.
- Calcificaciones con caracteres benignos.
- BI-RADS ® 2 (según la ACR).
RECOMENDACIONES:
- Se sugiere controles según criterio del médico tratante.